Edad: 67 años
Motivo: Control
Historia familiar: No
Tratamiento hormonal: No
FUM: hace 18 años
Número de hijos: 0
MAMOGRAFÍA DIGITALIZADA BILATERAL CRÁNEO-CAUDAL Y MEDIO LATERAL OBLÍCUAS
No se observan alteraciones cutáneas ni del pezón.
Las mamas están compuestas por tejido adiposo casi en su totalidad (ACR tipo a).
Se evidencian calcificaciones vasculares incipientes y puntiformes aisladas en ambas mamas y anulares en la mama izquierda.
No se visualizan calcificaciones sospechosas de malignidad.
Imágenes nodulares con caracteres ganglionares, en ambas regiones pectoaxilares.
Sin cambios significativos con respecto a mamografía anterior.
IMPRESIÓN DIAGNÓSTICA Y VALORACIÓN:
- Calcificaciones con caracteres benignos en ambas mamas.
- BI-RADS ® 2 (según la ACR).
RECOMENDACIONES:
- Se sugiere control mamográfico anual.